Edad: 57 años
Indicación: Control
Antecedentes familiares: No
Tratamiento hormonal: No
Última menstruación: hace 15 años
Hijos: 3

MAMOGRAFÍA DIGITAL BILATERAL CRÁNEO-CAUDAL Y MEDIO LATERAL OBLÍCUAS
NO SE OBSERVAN ALTERACIONES CUTÁNEAS NI DEL MAMELÓN.
LAS MAMAS ESTÁN COMPUESTAS POR SECTORES DISPERSOS DE DENSIDAD FIBROGLANDULAR (MAMAS TIPO B).
NO SE OBSERVAN CALCIFICACIONES SOSPECHOSAS.
SE VISUALIZAN CALCIFICACIONES VASCULARES INCIPIENTES EN AMBAS MAMAS Y UNA ANULAR EN LA MAMA IZQUIERDA.
IMÁGENES NODULARES CON CARACTERES GANGLIONARES EN AMBAS REGIONES PECTOAXILARES.
SIN CAMBIOS SIGNIFICATIVOS CON RESPECTO A MAMOGRAFÍA ANTERIOR REALIZADA EL 16-04-19 EN ESTE MISMO SERVICIO.
CONCLUSIÓN:
- CALCIFICACIONES CON CARACTERES BENIGNOS EN AMBAS MAMAS.
- BI-RADS 2 (Según la ACR).
RECOMENDACIONES:
- SE SUGIERE CONTROL MAMOGRÁFICO ANUAL.